Edad: 40 años
Motivo del estudio: Control
Historia familiar: Madre
Tratamiento hormonal: ACO y T4
Última menstruación: este mes
Hijos: 2
MAMOGRAFÍA DIGITALIZADA BILATERAL CRÁNEO-CAUDAL Y MEDIO LATERAL OBLÍCUAS
NO SE OBSERVAN ALTERACIONES CUTÁNEAS NI DEL PEZÓN.
LAS MAMAS ESTÁN COMPUESTAS POR SECTORES DISPERSOS DE DENSIDAD FIBROGLANDULAR (MAMAS TIPO B).
NO SE OBSERVAN CALCIFICACIONES SOSPECHOSAS.
SE VISUALIZA UNA CALCIFICACIÓN ANULAR EN LA MAMA DERECHA.
IMÁGENES NODULARES CON CARACTERES GANGLIONARES EN AMBAS REGIONES PECTOAXILARES.
SIN CAMBIOS SIGNIFICATIVOS CON RESPECTO A MAMOGRAFÍA ANTERIOR.
CONCLUSIÓN:
- CALCIFICACIÓN CON CARÁCTER BENIGNO EN LA MAMA DERECHA.
- BI-RADS 2 (Según la ACR).
RECOMENDACIONES:
- SE SUGIERE CONTROL MAMOGRÁFICO ANUAL.